Edad: 52 años
Motivo del estudio: Primer control mamográfico
Antecedentes familiares: No
Tratamiento hormonal: No
FUM: hace 15 años
Número de hijos: 4
MAMOGRAFÍA DIGITALIZADA BILATERAL CRÁNEO-CAUDAL Y MEDIO LATERAL OBLÍCUAS
NO SE OBSERVAN ALTERACIONES CUTÁNEAS NI DEL MAMELÓN.
LAS MAMAS ESTÁN COMPUESTAS POR TEJIDO ADIPOSO CASI EN SU TOTALIDAD (MAMAS TIPO A).
NO SE OBSERVAN CALCIFICACIONES SOSPECHOSAS.
SE EVIDENCIAN CALCIFICACIONES PUNTIFORMES AISLADAS EN AMBAS MAMAS.
IMÁGENES NODULARES CON CARACTERES GANGLIONARES EN AMBAS REGIONES PECTOAXILARES.
OBS: EN LA MAMA IZQUIERDA SE EVIDENCIAN MÚLTIPLES IMÁGENES DENSAS PUNTIFORMES Y LINEALES, LAS CUALES CORRESPONDERÍAN A DEFECTOS ARTEFACTUALES.
CONCLUSIÓN:
- CALCIFICACIONES CON CARACTERES BENIGNOS EN AMBAS MAMAS.
- BI-RADS 2 (Según la ACR).
RECOMENDACIONES:
- SE SUGIERE CONTROL MAMOGRÁFICO ANUAL.